EDAD: 63 años
INDICACIÓN: Screening
HISTORIA FAMILIAR: No
TERAPIA HORMONAL: No
HIJOS: 2
MAMOGRAFÍA DIGITAL BILATERAL CRÁNEO-CAUDAL Y MEDIO LATERAL OBLÍCUAS
No se observan alteraciones cutáneas ni del pezón.
Las mamas están compuestas por sectores dispersos de densidad fibroglandular (ACR tipo b).
No se visualizan calcificaciones sospechosas de malignidad.
Se visualizan calcificaciones vasculares incipientes en ambas mamas.
Imágenes nodulares con caracteres ganglionares, en ambas regiones pectoaxilares.
No se cuenta con estudios anteriores para informe comparativo.
IMPRESIÓN DIAGNÓSTICA Y VALORACIÓN:
- Calcificaciones con caracteres benignos en ambas mamas.
- BI-RADS ® 2 (según la ACR).
RECOMENDACIONES:
- Se sugiere control anual.